Edad: 51 años
Indicación: Control
Historia familiar: No
Terapia hormonal: No
FUM: el mes pasado
Hijos: 2
MAMOGRAFÍA DIGITAL BILATERAL CRÁNEO-CAUDAL Y MEDIO LATERAL OBLÍCUAS
NO SE OBSERVAN ALTERACIONES CUTÁNEAS NI DEL MAMELÓN.-
LAS MAMAS SE PRESENTAN HETEROGÉNEAMENTE DENSAS QUE PODRÍA OCULTAR ALGUNOS NÓDULOS PEQUEÑOS, OBSERVÁNDOSE MAYOR CONFLUENCIA DE TEJIDO GLANDULAR EN AMBAS REGIONES RETROAREOLARES (MAMAS TIPO C).-
NO SE OBSERVAN  CALCIFICACIONES SOSPECHOSAS.-
LAS REGIONES PECTOAXILARES ABARCADAS SE PRESENTAN LIBRES.-
CONCLUSIÓN:
- MAMAS CON ÁREAS DENSAS.-
- BI-RADS 1 (Según la ACR).-
RECOMENDACIONES:
- SE SUGIERE CORRELACIÓN ECOGRAFÍA MAMARIA DEBIDO AL PATRÓN MAMOGRÁFICO.-